Edad: 52 años
Indicación: Control
Historia familiar: Tía(s)
Tratamiento hormonal: No
Última menstruación: hace 1 año
Hijos: 3
MAMOGRAFÍA DIGITALIZADA BILATERAL CRÁNEO-CAUDAL Y MEDIO LATERAL OBLÍCUAS
No se observan alteraciones cutáneas ni del pezón.
Las mamas se presentan heterogéneamente densas que podría ocultar algunos nódulos pequeños (ACR tipo c).
No se visualizan calcificaciones sospechosas de malignidad.
Se evidencian calcificaciones vasculares incipientes en ambas mamas y una calcificación redondeada aislada en la mama derecha.
Imágenes nodulares con caracteres ganglionares en ambas regiones pectoaxilares.
Región pectoaxilar derecha ligeramente prominente, a expensas de tejido adiposo.
No se cuenta con estudios previos para informe comparativo.
CONCLUSIÓN Y VALORACIÓN:
- Mamas con áreas densas.
- Calcificaciones con caracteres benignos en ambas mamas.
- BI-RADS ® 2 (según la ACR).
RECOMENDACIONES:
- Se sugiere correlación con ecografía mamaria debido al patrón mamográfico.